EDAD: 47 años
MOTIVO: Control
HISTORIA FAMILIAR: No
TERAPIA HORMONAL: No
ÚLTIMA MENSTRUACIÓN: este mes
NÚMERO DE HIJOS: 0

MAMOGRAFÍA DIGITAL BILATERAL CRÁNEO-CAUDAL Y MEDIO LATERAL OBLÍCUAS
NO SE OBSERVAN ALTERACIONES CUTÁNEAS.IMPRESIONA PEZÓN UMBILICADO BILATERAL.
LAS MAMAS ESTÁN COMPUESTAS POR SECTORES DISPERSOS DE DENSIDAD FIBROGLANDULAR (TIPO B).
EN EL CSE, PLANO MEDIO DE LA MAMA DERECHA, SE VISUALIZA UNA IMAGEN NODULAR OVALADA, ISODENSA, CIRCUNSCRITA, DE 5 MM DE DIÁMETRO MAYOR, CON CARACTERES DE GANGLIO LINFÁTICO INTRAMAMARIO.
NO SE OBSERVAN CALCIFICACIONES SOSPECHOSAS.
IMÁGENES NODULARES CON CARACTERES GANGLIONARES EN AMBAS REGIONES PECTOAXILARES, ALGUNOS PARCIALMENTE VISUALIZADOS.
SIN CAMBIOS SIGNIFICATIVOS CON RESPECTO A MAMOGRAFÍA ANTERIOR DE FECHA 09-11-19.
CONCLUSIÓN:
- IMAGEN NODULAR CON CARÁCTER DE GLI EN MAMA DERECHA.
- BI-RADS 2 (Según la ACR).
RECOMENDACIONES:
- SE SUGIERE CORRELACIÓN CON ECOGRAFÍA MAMARIA Y CONTROLES HABITUALES.